EDAD: 66 años
MOTIVO: Control
HISTORIA FAMILIAR: No
TERAPIA HORMONAL: No
FUM: hace 16 años
HIJOS: 3

MAMOGRAFÍA DIGITALIZADA BILATERAL CRÁNEO-CAUDAL Y MEDIO LATERAL OBLÍCUAS
No se observan alteraciones cutáneas ni del pezón.
Las mamas están compuestas por sectores dispersos de densidad fibroglandular, observándose mayor confluencia estromal en ambas regiones retroareolares (ACR tipo b).
Se evidencian calcificaciones vasculares incipientes y anulares aisladas en ambas mamas.
No se visualizan calcificaciones sospechosas de malignidad.
Imágenes nodulares con caracteres ganglionares en ambas regiones pectoaxilares.
No se cuenta con estudios previos para informe comparativo.
CONCLUSIÓN:
- Calcificaciones con caracteres benignos en ambas mamas.
- BI-RADS ® 2 (según la ACR).
RECOMENDACIONES:
- Se sugiere control anual.